EDAD: 55 años
MOTIVO: Control
ANTECEDENTES FAMILIARES: No
TRATAMIENTO HORMONAL: T4
ÚLTIMA MENSTRUACIÓN: hace 6 años
NÚMERO DE HIJOS: 2

MAMOGRAFÍA DIGITALIZADA BILATERAL CRÁNEO-CAUDAL Y MEDIO LATERAL OBLÍCUAS
No se observan alteraciones cutáneas. Impresiona pezón umbilicado bilateral.
Las mamas están compuestas por sectores dispersos de densidad fibroglandular (ACR tipo b).
Se evidencian calcificaciones puntiformes aisladas en ambas mamas.
No se visualizan calcificaciones sospechosas de malignidad.
Imágenes nodulares con caracteres ganglionares en la región pectoaxilar derecha.
Sin cambios significativos con respecto a mamografía anterior.
Última ecografía mamaria con la que contamos informa mamas ecográficamente normales.
CONCLUSIÓN:
- Calcificaciones con caracteres benignos en ambas mamas.
- BI-RADS ® 2 (según la ACR).
RECOMENDACIONES:
- Se sugiere control anual.